Edad: 58 años
Motivo del estudio: Paciente refiere cirugía de mama izquierda, se observa cicatriz
Antecedentes familiares: No
Tratamiento hormonal: No
FUM: hace 13 años
Hijos: 1

MAMOGRAFÍA DIGITALIZADA BILATERAL CRÁNEO-CAUDAL Y MEDIO LATERAL OBLÍCUAS
Las mamas se presentan heterogéneamente densas que podría ocultar algunos nódulos pequeños (ACR tipo c).
En ambas mamas se observan algunas imágenes nodulares ovaladas, isodensas y de márgenes oscurecidos, que miden entre 4 y 8 mm de diámetro mayor, ya visualizadas en mamografía anterior.
En la unión de cuadrantes internos, plano posterior de la mama izquierda, se evidencian algunas calcificaciones groseras, las cuales impresionan estar asociadas a una opacidad nodular, descrita como probable fibroadenoma involutivo calcificado en estudio anterior.
Se evidencian calcificaciones vasculares incipientes y redondeadas aisladas en ambas mamas.
No se visualizan calcificaciones sospechosas de malignidad.
Imágenes nodulares con caracteres ganglionares en ambas regiones pectoaxilares.
CONCLUSIÓN Y VALORACIÓN:
- Mamas con áreas densas.
- Imágenes nodulares de naturaleza a determinar en ambas mamas.
- Calcificaciones con caracteres benignos en ambas mamas.
- BI-RADS ® 0 (según la ACR).
RECOMENDACIONES:
- Se sugiere correlación con ecografía mamaria para posterior recategorización.